Edad: 41 años
Indicación: Primer control mamográfico
Historia familiar: No
Tratamiento hormonal: No
FUM: este mes
Número de hijos: 1

MAMOGRAFÍA DIGITAL BILATERAL CRÁNEO-CAUDAL Y MEDIO LATERAL OBLÍCUAS
No se observan alteraciones cutáneas ni del pezón.
Las mamas se presentan heterogéneamente densas que podrían ocultar algunos nódulos pequeños (ACR tipo c).
En el CSE, plano medio de la mama izquierda, impresiona una opacidad nodular ovalada, isodensa y de márgenes oscurecidos, que mide 6 mm de diámetro mayor.
No se logra apreciar asimetrías ni distorsión de la arquitectura parenquimatosa.
Se visualizan calcificaciones difusas con caracteres de benignidad en ambas mamas.
Imágenes nodulares con caracteres ganglionares en ambas regiones pectoaxilares.
No se cuenta con estudios previos para informe comparativo.
IMPRESIÓN DIAGNÓSTICA Y VALORACIÓN:
- Mamas con áreas densas.
- Opacidad nodular de naturaleza a determinar en la mama izquierda.
- Calcificaciones con caracteres benignos en ambas mamas.
- BI-RADS ® 0 (según la ACR).
RECOMENDACIONES:
- Se sugiere ecografía mamaria para posterior recategorización.